Edad: 58 años
Indicación: Control
Historia familiar: No
Terapia hormonal: No
Última menstruación: hace 18 años
Número de hijos: 3
MAMOGRAFÍA DIGITALIZADA BILATERAL CRÁNEO-CAUDAL Y MEDIO LATERAL OBLÍCUAS
No se observan alteraciones cutáneas ni del pezón.
Las mamas están compuestas por sectores dispersos de densidad fibroglandular (ACR tipo b).
En la unión de cuadrantes, plano medio de la mama derecha, se observan dos pequeñas opacidades nodulares adyacentes, ovaladas, isodensas, circunscritas, que miden 4 y 5 mm de diámetro mayor.
En el CSE, plano posterior de ambas mamas, se visualizan algunas imágenes nodulares ovaladas, isodensas, circunscritas, que miden hasta 7 mm de diámetro mayor, con caracteres de ganglios linfáticos intramamarios.
Se evidencian calcificaciones vasculares incipientes y puntiformes aisladas en ambas mamas.
No se visualizan calcificaciones sospechosas de malignidad.
Imágenes nodulares con caracteres ganglionares, en ambas regiones pectoaxilares.
No se cuenta con estudios anteriores para informe comparativo.
CONCLUSIÓN Y VALORACIÓN:
- Opacidades nodulares, de naturaleza a determinar, en la mama derecha.
- Imágenes nodulares con caracteres de GLI en ambas mamas.
- Calcificaciones con caracteres benignos en ambas mamas.
- BI-RADS ® 0 (según la ACR). Requerirá de estudio complementario.
RECOMENDACIONES:
- Se sugiere correlación con ecografía mamaria para posterior recategorización.